EDAD: 70 años
MOTIVO: Control
ANTECEDENTES FAMILIARES: No
TERAPIA HORMONAL: No
FUM: hace 21 años
HIJOS: 4
MAMOGRAFÍA DIGITAL BILATERAL CRÁNEO-CAUDAL Y MEDIO LATERAL OBLÍCUAS
NO SE OBSERVAN ALTERACIONES CUTÁNEAS. IMPRESIONA PEZÓN UMBILICADO BILATERAL.
LAS MAMAS ESTÁN COMPUESTAS POR SECTORES DISPERSOS DE DENSIDAD FIBROGLADULAR (TIPO B).
NO SE EVIDENCIAN CALCIFICACIONES SOSPECHOSAS.
SE OBSERVAN CALCIFICACIONES VASCULARES INCIPIENTES Y PUNTIFORMES AISLADAS EN AMBAS MAMAS.
IMÁGENES NODULARES CON CARACTERES GANGLIONARES EN AMBAS REGIONES PECTOAXILARES.
SIN CAMBIOS SIGNIFICATIVOS CON RESPECTO A MAMOGRAFÍA ANTERIOR.
CONCLUSIÓN:
- CALCIFICACIONES CON CARACTERES BENIGNOS EN AMBAS MAMAS.
- BI-RADS 2 (Según la ACR).
RECOMENDACIONES:
- SE SUGIERE CONTROL MAMOGRÁFICO ANUAL.